EDAD: 34 años
INDICACIÓN: Primer control mamográfico
ANTECEDENTES FAMILIARES: No
TERAPIA HORMONAL: No
ÚLTIMA MENSTRUACIÓN: el mes pasado
NÚMERO DE HIJOS: 2
MAMOGRAFÍA DIGITALIZADA BILATERAL CRÁNEO-CAUDAL Y MEDIO LATERAL OBLÍCUAS
No se observan alteraciones cutáneas ni del pezón.
Las mamas se presentan heterogéneamente densas que podría ocultar algunos nódulos pequeños (ACR tipo c).
En ambas mamas impresionan algunas opacidades nodulares ovaladas, isodensas y de márgenes oscurecidos, que miden entre 3 y 7 mm de diámetro mayor.
No se visualizan calcificaciones sospechosas.
Imágenes nodulares con caracteres ganglionares en ambas regiones pectoaxilares.
CONCLUSIÓN:
-  Mamas con áreas densas.
- Opacidades nodulares en ambas mamas, las cuales, según ecografía mamaria, corresponderían a formaciones quísticas.
- BI-RADS ® 2 (según la ACR).
RECOMENDACIONES:
- Se sugiere controles según criterio del médico tratante.